Edad: 69 años
Indicación: Control
Antecedentes familiares: No
Terapia hormonal: No
FUM: hace 29 años
Número de hijos: 2
MAMOGRAFÍA DIGITAL BILATERAL CRÁNEO-CAUDAL Y MEDIO LATERAL OBLÍCUAS
NO SE OBSERVAN ALTERACIONES CUTÁNEAS NI DEL MAMELÓN.
LAS MAMAS ESTÁN COMPUESTAS POR TEJIDO ADIPOSO CASI EN SU TOTALIDAD (MAMAS TIPO A).
NO SE OBSERVAN CALCIFICACIONES SOSPECHOSAS.
SE EVIDENCIAN CALCIFICACIONES VASCULARES INCIPIENTES, ANULARES Y REDONDEADAS AISLADAS EN AMBAS MAMAS.
IMÁGENES NODULARES CON CARACTERES GANGLIONARES EN AMBAS REGIONES PECTOAXILARES.
REGIÓN PECTOAXILAR DERECHA PROMINENTE, A EXPENSAS DE TEJIDO ADIPOSO.
SIN CAMBIOS SIGNIFICATIVOS CON RESPECTO A MAMOGRAFÍA ANTERIOR REALIZADA EL 27-09-18 EN ESTE MISMO SERVICIO.
CONCLUSIÓN:
- CALCIFICACIONES CON CARACTERES BENIGNOS EN AMBAS MAMAS.
- BI-RADS 2 (Según la ACR).
RECOMENDACIONES:
- SE SUGIERE CONTROL MAMOGRÁFICO ANUAL.